Edad: 64 años
Motivo del estudio: Control
Antecedentes familiares: No
Tratamiento hormonal: No
FUM: hace 10 años
Número de hijos: 3
MAMOGRAFÍA DIGITAL BILATERAL CRÁNEO-CAUDAL Y MEDIO LATERAL OBLÍCUAS
NO SE OBSERVAN ALTERACIONES CUTÁNEAS NI DEL MAMELÓN.
LAS MAMAS ESTÁN COMPUESTAS POR SECTORES DISPERSOS DE DENSIDAD FIBROGLANDULAR (MAMAS TIPO B).
NO SE OBSERVAN CALCIFICACIONES SOSPECHOSAS.
SE VISUALIZAN CALCIFICACIONES VASCULARES INCIPIENTES Y REDONDEADAS DIFUSAS EN AMBAS MAMAS.
IMÁGENES NODULARES CON CARACTERES GANGLIONARES EN AMBAS REGIONES PECTOAXILARES, DE HASTA 28 MM EN EL LADO IZQUIERDO.
EN ESTUDIO ACTUAL SE EVIDENCIA UNA LIGERA DISMINUCIÓN DE LA DENSIDAD MAMARIA, EN RELACIÓN A MAMOGRAFÍA ANTERIOR REALIZADA EL 29-08-18.
CONCLUSIÓN:
- CALCIFICACIONES CON CARACTERES BENIGNOS EN AMBAS MAMAS.
- BI-RADS 2 (Según la ACR).
RECOMENDACIONES:
- SE SUGIERE CORRELACIÓN CON ECOGRAFÍA MAMARIA Y CONTROL MAMOGRÁFICO ANUAL.